Edad: 78 años
Motivo: Mastectomía derecha - Control
Antecedentes familiares: No
Tratamiento hormonal: No
Última menstruación: hace 32 años
Número de hijos: 4
MAMOGRAFÍA DIGITAL IZQUIERDA CRÁNEO-CAUDAL, MEDIO LATERAL OBLÍCUA Y LATERAL ESTRICTA
NO SE OBSERVAN ALTERACIONES CUTÁNEAS NI DEL MAMELÓN.
LA MAMA ESTÁ COMPUESTA POR TEJIDO ADIPOSO CASI EN SU TOTALIDAD (TIPO A).
NO SE OBSERVAN CALCIFICACIONES SOSPECHOSAS.
SE VISUALIZAN CALCIFICACIONES PUNTIFORMES AISLADAS.
IMÁGENES NODULARES CON CARACTERES GANGLIONARES EN LA REGIÓN PECTOAXILAR.
SIN CAMBIOS SIGNIFICATIVOS CON RESPECTO A MAMOGRAFÍA ANTERIOR REALIZADA EN FECHA 30-03-21.
ECOGRAFÍAS MAMARIAS PRACTICADAS EN EL 2018 Y 2019 INFORMAN BI-RADAS 1.
CONCLUSIÓN:
- CALCIFICACIONES CON CARACTERES BENIGNOS.
- BI-RADS 2 (Según la ACR).
RECOMENDACIONES:
- SUGERIMOS CONTROL MAMOGRÁFICO ANUAL.